Edad: 48 años
Indicación: Primer control
Historia familiar: No
Tratamiento hormonal: No
FUM: este mes
Hijos: 0

MAMOGRAFÍA DIGITAL BILATERAL CRÁNEO-CAUDAL Y MEDIO LATERAL OBLÍCUAS
NO SE OBSERVAN ALTERACIONES CUTÁNEAS NI DEL MAMELÓN.-
LAS MAMAS ESTÁN COMPUESTAS POR SECTORES DISPERSOS DE DENSIDAD FIBROGLANDULAR Y PATRÓN MICRONODULAR (MAMAS TIPO B).
NO SE OBSERVAN CALCIFICACIONES SOSPECHOSAS.-
SE VISUALIZAN CALCIFICACIONES PUNTIFORMES AISLADAS EN AMBAS MAMAS.
IMÁGENES NODULARES CON CARACTERES GANGLIONARES EN AMBAS REGIONES PECTOAXILARES.-
CONCLUSIÓN:
- MAMAS CON PATRÒN MICRONODULAR.-
- CALCIFICACIONES CON CARACTERES BENIGNOS EN AMBAS MAMAS.-
- BI-RADS 2 (Según la ACR).
RECOMENDACIONES:
- SE SUGIERE CORRELACIÓN CON ECOGRAFÍA MAMARIA Y CONTROL ANUAL.-